Edad: 48 años
Motivo del estudio: Mamas con prótesis - Control
Historia familiar: No
Tratamiento hormonal: T4
Última menstruación: el mes pasado
Número de hijos: 2

MAMOGRAFÍA DIGITALIZADA BILATERAL CRÁNEO-CAUDAL Y MEDIO LATERAL OBLÍCUAS Y TÉCNICA DE EKLUND EN INCIDENCIAS CC
Mamas con prótesis de ubicación retropectoral.
Las mamas están compuestas por sectores dispersos de densidad fibroglandular (ACR tipo b).
Los implantes se presentan íntegros, sin deformaciones ni desplazamientos.
No se observan calcificaciones sospechosas de malignidad.
Se evidencian calcificaciones puntiformes aisladas en ambas mamas.
Imágenes nodulares con caracteres ganglionares en ambas regiones pectoaxilares.
Sin cambios significativos con respecto a mamografía anterior.
CONCLUSIÓN Y VALORACIÓN:
-  Mamas con prótesis.
-  Calcificaciones con caracteres benignos en ambas mamas.
-  BI-RADS ® 2 (según la ACR).
RECOMENDACIONES:
- Se sugiere correlación con ecografía mamaria y control mamográfico anual.